Edad: 55 años
Indicación: Cirugía mamaria hace 3 años
Historia familiar: Madre
Tratamiento hormonal: No
Última menstruación: hace 2 años
Hijos: 0

MAMOGRAFÍA DIGITALIZADA BILATERAL CRÁNEO-CAUDAL Y MEDIO LATERAL OBLÍCUAS
Las mamas están compuestas por sectores dispersos de densidad fibroglandular (ACR tipo b).
En el CSE de la mama derecha se observa retracción cutánea con distorsión de la arquitectura parenquimatosa, asociada a engrosamiento cutáneo periareolar. También en el CSE, plano posterior de la mama izquierda, impresiona ligera distorsión de la arquitectura parenquimatosa, asociada clips quirúrgicos, a correlacionar con antecedente quirúrgico.
Se evidencian calcificaciones aisladas, con caracteres de benignidad, en ambas mamas.
Imágenes nodulares con caracteres ganglionares en la región pectoaxilar izquierda.
Sin cambios significativos con respecto a mamografía anterior.
CONCLUSIÓN:
- Áreas de distorsión parenquimatosa en ambas mamas, en probable relación a cambios posquirúrgicos.
- Calcificaciones con caracteres benignos en ambas mamas.
Ecografía mamaria previa informa mama derecha con quiste simple a nivel de cicatriz operatoria.
- BI-RADS ® 2 (según la ACR).
RECOMENDACIONES:
- Se sugiere control anual.